Edad: 63 años
Motivo del estudio: Control
Historia familiar: No
Tratamiento hormonal: T4
Última menstruación: hace 16 años
MAMOGRAFÍA DIGITALIZADA BILATERAL CRÁNEO-CAUDAL Y MEDIO LATERAL OBLÍCUAS
No se observan alteraciones cutáneas ni del pezón.
Las mamas están compuestas por sectores dispersos de densidad fibroglandular (ACR tipo b).
En la mama derecha, CSE, plano medio, llama la atención una imagen nodular ovalada, isodensa, circunscrita, de 8 mm de diámetro mayor. Adyacente a la misma, en la incidencia CC, unión de cuadrantes, plano medio, impresiona un área de asimetría, de aspecto nodular, ambas ya delimitadas en mamografía anterior.
Se evidencian calcificaciones vasculares en ambas mamas, anulares en la mama derecha y una calcificación grosera en el CIE, plano medio de la mama izquierda.
No se visualizan calcificaciones sospechosas de malignidad.
Imágenes nodulares con caracteres ganglionares, en ambas regiones pectoaxilares.
IMPRESIÓN DIAGNÓSTICA Y VALORACIÓN:
- Imagen nodular y asimetría de aspecto nodular en mama derecha, las cuales, según ecografía mamaria, corresponderían a formaciones quísticas.
- Calcificaciones con caracteres benignos en ambas mamas.
- En confrontación mamográfica y ecográfica, corresponde a BI-RADS ® 2 (según la ACR).
RECOMENDACIONES:
- Se sugiere correlación con ecografía mamaria actualizada y control mamográfico anual.